Edad: 56 años
Indicación: Control
Historia familiar: No
Tratamiento hormonal: No
FUM: hace 7 años
Hijos: 2

MAMOGRAFÍA DIGITAL BILATERAL CRÁNEO-CAUDAL Y MEDIO LATERAL OBLÍCUAS
NO SE OBSERVAN ALTERACIONES CUTÁNEAS NI DEL MAMELÓN.
LAS MAMAS ESTÁN COMPUESTAS POR SECTORES DISPERSOS DE DENSIDAD FIBROGLANDULAR (MAMAS TIPO B).
EN LA INCIDENCIA CC, REGIÓN EXTERNA, PLANO ANTERIOR DE LA MAMA DERECHA, SE VISUALIZA UN ÁREA DE ASIMETRÍA, DE ASPECTO NODULAR, DE 6 MM DE DIÁMETRO MAYOR.
NO SE OBSERVAN CALCIFICACIONES SOSPECHOSAS.
SE EVIDENCIAN CALCIFICACIONES PUNTIFORMES AISLADAS EN AMBAS MAMAS.
IMÁGENES NODULARES CON CARACTERES GANGLIONARES EN LA REGIÓN PECTOAXILAR IZQUIERDA.
SIN CAMBIOS SIGNIFICATIVOS CON RESPECTO A MAMOGRAFÍA ANTERIOR DE FECHA 29-09-21.
ECOGRAFÍA MAMARIA PRACTICADA EN FECHA 17-12-21 INFORMA AMBAS MAMAS DE ASPECTO NORMAL.
CONCLUSIÓN:
- ÁREA DE ASIMETRÍA DE ASPECTO NODULAR EN MAMA DERECHA.
- CALCIFICACIONES CON CARACTERES BENIGNOS EN AMBAS MAMAS.
- BI-RADS 0 (Según la ACR). Requerirá de estudio complementario.
RECOMENDACIONES:
- SE SUGIERE CORRELACIÓN CON ECOGRAFÍA MAMARIA ACTUALIZADA PARA POSTERIOR RECATEGORIZACIÓN.